Edad: 41 años
Motivo del estudio: Primer control mamográfico
Antecedentes familiares: Tía(s)
Terapia hormonal: No
Última menstruación: el mes pasado
Número de hijos: 0
MAMOGRAFÍA DIGITALIZADA BILATERAL CRÁNEO-CAUDAL Y MEDIO LATERAL OBLÍCUAS
No se observan alteraciones cutáneas ni del pezón.
Las mamas se presentan heterogéneamente densas y con patrón micronodular (ACR tipo c).
En la incidencia MLO, proyección pectoaxilar izquierda, llama la atención una calcificación grosera.
Se evidencian calcificaciones puntiformes aisladas en ambas mamas.
No se visualizan calcificaciones sospechosas de malignidad.
Imágenes nodulares con caracteres ganglionares en ambas regiones pectoaxilares.
No se cuenta con estudios previos para informe comparativo.
CONCLUSIÓN Y VALORACIÓN:
- Mamas con áreas densas y patrón micronodular.
- Calcificación grosera en región pectoaxilar izquierda.
- Calcificaciones con caracteres benignos en ambas mamas.
- BI-RADS ® 2 (según la ACR).
RECOMENDACIONES:
- Se sugiere correlación con ecografía mamaria debido al patrón mamográfico.